Edad: 58 años
Motivo: Control
Historia familiar: No
Tratamiento hormonal: No
FUM: hace 5 años
Número de hijos: 5

MAMOGRAFÍA DIGITALIZADA BILATERAL CRÁNEO-CAUDAL Y MEDIO LATERAL OBLÍCUAS
No se observan alteraciones cutáneas ni del pezón.
Las mamas se presentan heterogéneamente densas que podría ocultar algunos nódulos   pequeños (mamas tipo c).
En el CSE de ambas mamas, se visualizan al menos cuatro imágenes nodulares ovaladas, isodensas, circunscritas, una en el plano medio de la mama derecha, de 5 mm y tres en el plano posterior de la mama izquierda, de 6 mm de diámetro mayor cada una, con caracteres de ganglios linfáticos intramamarios.
No se observan calcificaciones sospechosas.
Se evidencian calcificaciones vasculares incipientes en ambas mamas.
Imágenes nodulares con caracteres ganglionares en ambas regiones pectoaxilares.
Sin cambios significativos con respecto a mamografías anteriores.
CONCLUSIÓN:
- Mamas con áreas densas.
- Imágenes nodulares con caracteres de GLI en ambas mamas.
- Calcificaciones con caracteres benignos en ambas mamas.
- Bi-rads 2 (según la ACR).
RECOMENDACIONES:
- Se sugiere correlación con ecografía mamaria debido al patrón mamográfico y control mamográfico anual.